Edad: 63 años
Motivo: Control
Historia familiar: Prima(s)
Tratamiento hormonal: No
Última menstruación: hace 20 años
Hijos: 2
MAMOGRAFÍA DIGITAL BILATERAL CRÁNEO-CAUDAL Y MEDIO LATERAL OBLÍCUAS
NO SE OBSERVAN ALTERACIONES CUTÁNEAS NI DEL MAMELÓN.
LAS MAMAS ESTÁN COMPUESTAS POR TEJIDO ADIPOSO CASI EN SU TOTALIDAD (MAMAS TIPO A).
NO SE OBSERVAN CALCIFICACIONES SOSPECHOSAS.
SE EVIDENCIAN CALCIFICACIONES PUNTIFORMES AISLADAS EN AMBAS MAMAS Y ANULARES EN LA MAMA IZQUIERDA.
IMÁGENES NODULARES VISUALIZADOS PARCIALMENTE, CON CARACTERES GANGLIONARES, EN LA REGIÓN PECTOAXILAR IZQUIERDA.
CONCLUSIÓN:
- CALCIFICACIONES CON CARACTERES BENIGNOS EN AMBAS MAMAS.
- BI-RADS 2 (Según la ACR).
RECOMENDACIONES:
- SE SUGIERE CONTROL MAMOGRÁFICO ANUAL.